EDAD: 65 años
MOTIVO DEL ESTUDIO: Control
HISTORIA FAMILIAR: No
TERAPIA HORMONAL: No
ÚLTIMA MENSTRUACIÓN: hace 15 años
NÚMERO DE HIJOS: 12
MAMOGRAFÍA DIGITALIZADA BILATERAL CRÁNEO-CAUDAL Y MEDIO LATERAL OBLÍCUAS
NO SE OBSERVAN ALTERACIONES CUTÁNEAS NI DEL PEZÓN.
LAS MAMAS ESTÁN COMPUESTAS POR TEJIDO ADIPOSO CASI EN SU TOTALIDAD (MAMAS TIPO A).
NO SE OBSERVAN CALCIFICACIONES SOSPECHOSAS.
SE EVIDENCIAN CALCIFICACIONES VASCULARES EN AMBAS MAMAS.
IMÁGENES NODULARES CON CARACTERES GANGLIONARES EN AMBAS REGIONES PECTOAXILARES.
CONCLUSIÓN:
- CALCIFICACIONES CON CARACTERES BENIGNOS EN AMBAS MAMAS.
- BI-RADS 2 (Según la ACR).
RECOMENDACIONES:
- SE SUGIERE CONTROL MAMOGRÁFICO ANUAL.